Edad: 57 años
Indicación: Control
Historia familiar: No
Terapia hormonal: No
Última menstruación: hace 7 años
Número de hijos: 2
MAMOGRAFÍA DIGITALIZADA BILATERAL CRÁNEO-CAUDAL Y MEDIO LATERAL OBLÍCUAS
NO SE OBSERVAN ALTERACIONES CUTÁNEAS NI DEL PEZÓN.
LAS MAMAS ESTÁN COMPUESTAS POR TEJIDO ADIPOSO CASI EN SU TOTALIDAD (TIPO A).
NO SE OBSERVAN CALCIFICACIONES SOSPECHOSAS.
SE EVIDENCIAN CALCIFICACIONES VASCULARES INCIPIENTES Y ANULARES AISLADAS EN AMBAS MAMAS.
IMÁGENES NODULARES CON CARACTERES GANGLIONARES, EN AMBAS REGIONES PECTOAXILARES.
SIN CAMBIOS SIGNIFICATIVOS CON RESPECTO A MAMOGRAFÍAS ANTERIORES.
CONCLUSIÓN:
- CALCIFICACIONES CON CARACTERES BENIGNOS EN AMBAS MAMAS.
- BI-RADS 2 (Según la ACR).
RECOMENDACIONES:
- SE SUGIERE CONTROL MAMOGRÁFICO ANUAL.